Edad: 55 años
Motivo del estudio: Control
Antecedentes familiares: Hermana(s)
Terapia hormonal: No
Última menstruación: hace 13 años
Hijos: 1

MAMOGRAFÍA DIGITALIZADA BILATERAL CRÁNEO-CAUDAL Y MEDIO LATERAL OBLÍCUAS
No se observan alteraciones cutáneas ni del pezón.
Las mamas están compuestas por sectores dispersos de densidad fibroglandular (ACR tipo b).
En ambas mamas impresionan algunas áreas de asimetrías, de aspecto nodular, ya delimitadas en mamografías anteriores.
No se visualizan calcificaciones sospechosas de malignidad.
Se evidencian calcificaciones puntiformes aisladas en ambas mamas.
Imágenes nodulares con caracteres ganglionares en ambas regiones pectoaxilares.
CONCLUSIÓN Y VALORACIÓN:
- Asimetrías nodulares en ambas mamas.
- Calcificaciones con caracteres benignos en ambas mamas.
- BI-RADS ® 0 (según la ACR).
RECOMENDACIONES:
- Se sugiere correlación con ecografía mamaria para posterior recategorización.